Edad: 57 años
Indicación: Control
Historia familiar: No
Tratamiento hormonal: T4
Última menstruación: hace 7 años
Hijos: 2

MAMOGRAFÍA DIGITALIZADA BILATERAL CRÁNEO-CAUDAL Y MEDIO LATERAL OBLÍCUAS
No se visualizan alteraciones cutáneas. Se evidencia pezón umbilicado bilateral.
Las mamas están compuestas por sectores dispersos de densidad fibroglandular (ACR tipo b).
No se observan calcificaciones sospechosas.
Imágenes nodulares con caracteres ganglionares en ambas regiones pectoaxilares.
En estudio actual no delimitamos área de asimetría focal en mama izquierda, descrita en mamografía anterior.
Ecografía mamaria previa informa mamas ecográficamente normales.
CONCLUSIÓN:
- Mamografía dentro de los parámetros normales para la edad de la paciente.
- BI-RADS ® 1 (según la ACR).
RECOMENDACIONES:
- Se sugiere control anual.